Edad: 27 años
Motivo: Nódulos mamarios bilaterales que deforman la mama
Antecedentes familiares: No
Tratamiento hormonal: ACI
FUM: este mes
MAMOGRAFÍA DIGITALIZADA BILATERAL CRÁNEO-CAUDAL Y MEDIO LATERAL OBLÍCUAS
Las mamas se presentan extremadamente densas, lo que disminuye la sensibilidad mamográfica (ACR tipo d).
En ambas mamas, llaman la atención múltiples imágenes nodulares ovaladas, isodensas, algunas circunscritas y otras de márgenes oscurecidos, la de mayor tamaño se ubica en la unión de cuadrantes internos de la mama derecha, abarcando los planos anterior y medio, midiendo aproximadamente 60 mm de diámetro mayor, la cual podría corresponder a un conglomerado nodular, ya que, en su interior, impresionan algunas calcificaciones en anillo.
Calcificaciones con caracteres de benignidad en ambas mamas.
Imágenes nodulares con caracteres ganglionares, en ambas regiones pectoaxilares.
No se cuenta con estudios previos para informe comparativo.
CONCLUSIÓN Y VALORACIÓN:
- Mamas densas.
- Imágenes nodulares de naturaleza a determinar en ambas mamas.
- Calcificaciones con caracteres benignos en ambas mamas.
- BI-RADS ® 0 (según la ACR). Requerirá de estudio complementario.
RECOMENDACIONES:
- Se sugiere ecografía mamaria para posterior recategorización.